Edad: 54 años
Indicación: Control
Antecedentes familiares: Hermana(s)
Terapia hormonal: No
FUM: hace 15 años
Número de hijos: 5
MAMOGRAFÍA DIGITAL BILATERAL CRÁNEO-CAUDAL Y MEDIO LATERAL OBLÍCUAS
NO SE OBSERVAN ALTERACIONES CUTÁNEAS NI DEL MAMELÓN.
LAS MAMAS SE PRESENTAN HETEROGÉNEAMENTE DENSAS QUE PODRÍA OCULTAR ALGUNOS NÓDULOS PEQUEÑOS (MAMAS TIPO C).
NO SE OBSERVAN CALCIFICACIONES SOSPECHOSAS.
SE VISUALIZAN CALCIFICACIONES VASCULARES INCIPIENTES Y PUNTIFORMES AISLADAS EN AMBAS MAMAS.
IMÁGENES NODULARES CON CARACTERES GANGLIONARES EN AMBAS REGIONES PECTOAXILARES.
SIN CAMBIOS SIGNIFICATIVOS CON RESPECTO A MAMOGRAFÍA ANTERIOR REALIZADA EL 14-02-17 EN ESTE MISMO SERVICIO.
CONCLUSIÓN:
- MAMAS CON ÁREAS DENSAS.
- CALCIFICACIONES CON CARACTERES BENIGNOS EN AMBAS MAMAS.
- BI-RADS 2 (Según la ACR).
RECOMENDACIONES:
- SE SUGIERE CORRELACIÓN CON ECOGRAFÍA MAMARIA DEBIDO AL PATRÓN MAMOGRÁFICO.